EDAD: 49 años
MOTIVO DEL ESTUDIO: Control
ANTECEDENTES FAMILIARES: No
TRATAMIENTO HORMONAL: No
ÚLTIMA MENSTRUACIÓN: este mes
NÚMERO DE HIJOS: 1
MAMOGRAFÍA DIGITAL BILATERAL CRÁNEO-CAUDAL Y MEDIO LATERAL OBLÍCUAS
NO SE OBSERVAN ALTERACIONES CUTÁNEAS NI DEL MAMELÓN.
LAS MAMAS SE PRESENTAN HETEROGÉNEAMENTE DENSAS EN AMBAS REGIONES RETROAREOLARES Y CUADRANTES SUPEROEXTERNOS, QUE PODRÍA OCULTAR ALGUNOS NÓDULOS PEQUEÑOS, EL RESTO DE LAS DOS MAMAS SE COMPONE DE TEJIDO ADIPOSO (MAMAS TIPO C).
EN EL CSE, PLANO MEDIO DE LA MAMA DERECHA, IMPRESIONA UNA IMAGEN NODULAR OVALADA, ISODENSA Y DE MÁRGENES OSCURECIDOS, DE 12 MM DE DIÁMETRO MAYOR, YA VISUALIZADA EN MAMOGRAFÍAS ANTERIORES DEL 2019 Y 2020.
NO SE OBSERVAN CALCIFICACIONES SOSPECHOSAS.
SE EVIDENCIAN CALCIFICACIONES PUNTIFORMES AISLADAS EN AMBAS MAMAS.
LAS REGIONES PECTOAXILARES ABARCADAS SE PRESENTAN LIBRES.
CONCLUSIÓN:
- MAMAS CON ÁREAS DENSAS.
- IMAGEN NODULAR EN MAMA DERECHA.
- CALCIFICACIONES CON CARACTERES BENIGNOS EN AMBAS MAMAS.
ECOGRAFÍA MAMARIA DE FECHA 30-12-20 INFORMA QUISTES SIMPLES EN AMBAS MAMAS.
BI-RADS 2 (Según la ACR).
RECOMENDACIONES:
- SE SUGIERE CONTROL MAMOGRÁFICO ANUAL.